Edad: 61 años
Motivo del estudio: Paciente refiere cirugía anterior por nódulos mamarios
Historia familiar: Tía(s)
Tratamiento hormonal: T4
Última menstruación: hace 17 años
Hijos: 2
MAMOGRAFÍA DIGITALIZADA BILATERAL CRÁNEO-CAUDAL Y MEDIO LATERAL OBLÍCUAS
No se observan alteraciones cutáneas ni del pezón.
Las mamas están compuestas por tejido adiposo casi en su totalidad (tipo a).
No se observan calcificaciones sospechosas.
Se evidencian calcificaciones vasculares incipientes y puntiformes aisladas en ambas mamas y una calcificación distrófica en la mama izquierda, en probable relación a cirugía anterior.
Imágenes nodulares con caracteres ganglionares, en ambas regiones pectoaxilares.
Sin cambios significativos con respecto a mamografía anterior.
CONCLUSIÓN:
- Calcificaciones con caracteres benignos en ambas mamas.
- Bi-rads 2 (según la ACR).
RECOMENDACIONES:
- Se sugiere control mamográfico anual.